Edad: 39 años
Indicación: Control
Historia familiar: No
Tratamiento hormonal: No
FUM: este mes
Hijos: 2
MAMOGRAFÍA DIGITALIZADA BILATERAL CRÁNEO-CAUDAL Y MEDIO LATERAL OBLÍCUAS
No se observan alteraciones cutáneas ni del pezón.
Las mamas están compuestas por tejido adiposo casi en su totalidad (ACR tipo a).
No se visualizan calcificaciones sospechosas de malignidad.
Imágenes nodulares con caracteres ganglionares, en ambas regiones pectoaxilares.
No se cuenta con estudios anteriores para informe comparativo.
CONCLUSIÓN Y VALORACIÓN:
- Mamografía dentro de los parámetros normales para la edad de la paciente.
- BI-RADS ® 1 (según la ACR).
RECOMENDACIONES:
- Se sugiere control anual.